Edad: 50 años
Motivo: Primer control mamográfico
Historia familiar: No
Terapia hormonal: No
Última menstruación: hace más de 1 año
Hijos: 4
MAMOGRAFÍA DIGITALIZADA BILATERAL CRÁNEO-CAUDAL Y MEDIO LATERAL OBLÍCUAS
NO SE OBSERVAN ALTERACIONES CUTÁNEAS NI DEL MAMELÓN.
LAS MAMAS ESTÁN COMPUESTAS POR SECTORES DISPERSOS DE DENSIDAD FIBROGLANDULAR (MAMAS TIPO B).
NO SE OBSERVAN CALCIFICACIONES SOSPECHOSAS.
SE VISUALIZAN CALCIFICACIONES PUNTIFORMES AISLADAS EN AMBAS MAMAS.
IMÁGENES NODULARES CON CARACTERES GANGLIONARES EN AMBAS REGIONES PECTOAXILARES.
OBS: EN LAS INCIDENCIAS DEL LADO IZQUIERDO, SE EVIDENCIAN IMÁGENES DENSAS LINEALES Y PUNTIFORMES, LAS CUALES CORRESPONDERÍAN A DEFECTOS ARTEFACTUALES.
CONCLUSIÓN:
- CALCIFICACIONES CON CARACTERES BENIGNOS EN AMBAS MAMAS.
- BI-RADS 2 (Según la ACR).
RECOMENDACIONES:
- SE SUGIERE CORRELACIÓN CON ECOGRAFÍA MAMARIA Y CONTROL MAMOGRÁFICO ANUAL.